Edad: 45 años
Motivo del estudio: Control
Antecedentes familiares: No
Terapia hormonal: No
FUM: hace 2 años
Hijos: 2
MAMOGRAFÍA DIGITALIZADA BILATERAL CRÁNEO-CAUDAL Y MEDIO LATERAL OBLÍCUAS
NO SE OBSERVAN ALTERACIONES CUTÁNEAS NI DEL PEZÓN.
LAS MAMAS SE PRESENTAN HETEROGÉNEAMENTE DENSAS QUE PODRÍA OCULTAR ALGUNOS NÓDULOS PEQUEÑOS (MAMAS TIPO C).
EN EL CSE DE AMBAS MAMAS, SE VISUALIZAN DOS IMÁGENES NODULARES OVALADAS, ISODENSAS, CIRCUNSCRITAS, LA DEL LADO DERECHO DE 5 MM EN EL PLANO POSTERIOR, Y LA DEL IZQUIERDO MIDE 6 MM DE DIÁMETRO MAYOR, EN EL PLANO MEDIO, CON CARACTERES DE GANGLIOS LINFÁTICOS INTRAMAMARIOS.
NO SE OBSERVAN CALCIFICACIONES SOSPECHOSAS.
SE EVIDENCIAN CALCIFICACIONES VASCULARES INCIPIENTES EN AMBAS MAMAS.
IMÁGENES NODULARES CON CARACTERES GANGLIONARES EN AMBAS REGIONES PECTOAXILARES.
CONCLUSIÓN:
- MAMAS CON ÁREAS DENSAS.
- IMÁGENES NODULARES CON CARACTERES DE GLI EN AMBAS MAMAS.
- CALCIFICACIONES CON CARACTERES BENIGNOS EN AMBAS MAMAS.
- BI-RADS 2 (Según la ACR).
RECOMENDACIONES:
- SE SUGIERE CORRELACIÓN CON ECOGRAFÍA MAMARIA DEBIDO AL PATRÓN MAMOGRÁFICO.